EDAD: 60 años
MOTIVO DEL ESTUDIO: Control
HISTORIA FAMILIAR: Madre
TRATAMIENTO HORMONAL: No
ÚLTIMA MENSTRUACIÓN: hace 17 años
NÚMERO DE HIJOS: 4
MAMOGRAFÍA DIGITAL BILATERAL CRÁNEO-CAUDAL Y MEDIO LATERAL OBLÍCUAS
NO SE OBSERVAN ALTERACIONES CUTÁNEAS. IMPRESIONA PEZÓN UMBILICADO BILATERAL.
LAS MAMAS ESTÁN COMPUESTAS POR SECTORES DISPERSOS DE DENSIDAD FIBROGLANDULAR (TIPO B).
EN LA UNIÓN DE CUADRANTES SUPERIORES, PLANO POSTERIOR DE LA MAMA DERECHA, SE VISUALIZA UNA IMAGEN NODULAR HIPERDENSA, IRREGULAR Y DE MARGEN INDEFINIDO, DE 16 MM DE DIÁMETRO, LA CUAL REQUERIRÁ DE EVALUACIÓN COMPLEMENTARIA.
SE OBSERVAN CALCIFICACIONES VASCULARES INCIPIENTES Y PUNTIFORMES AISLADAS EN AMBAS MAMAS.
IMÁGENES NODULARES CON CARACTERES GANGLIONARES EN AMBAS REGIONES PECTOAXILARES.
CONCLUSIÓN:
- IMAGEN NODULAR DE NATURALEZA A DETERMINAR EN MAMA DERECHA.
- CALCIFICACIONES EN AMBAS MAMAS.
- BI-RADS 4A (Según la ACR).
RECOMENDACIONES:
- SE SUGIERE ECOGRAFÍA MAMARIA Y CARACTERIZACIÓN HISTOLÓGICA.